Edad: 64 años
Indicación: Control
Historia familiar: Madre
Tratamiento hormonal: No
FUM: hace 27 años
Número de hijos: 0
MAMOGRAFÍA DIGITAL BILATERAL CRÁNEO-CAUDAL Y MEDIO LATERAL OBLÍCUAS
NO SE OBSERVAN ALTERACIONES CUTÁNEAS NI DEL PEZÓN.
LAS MAMAS SE PRESENTAN HETEROGÉNEAMENTE DENSAS QUE PODRÍA OCULTAR ALGUNOS NÓDULOS PEQUEÑOS (MAMAS TIPO C).
NO SE OBSERVAN CALCIFICACIONES SOSPECHOSAS.
SE VISUALIZAN CALCIFICACIONES VACULARES INCIPIENTES Y PUNTIFORMES AISLADAS EN AMBAS MAMAS.
IMÁGENES NODULARES CON CARACTERES GANGLIONARES EN LA REGIÓN PECTOAXILAR IZQUIERDA.
SIN CAMBIOS SIGNIFICATIVOS CON RESPECTO A MAMOGRAFÍAS ANTERIORES REALIZADAS EN ESTE MISMO SERVICIO.
CONCLUSIÓN:
- MAMAS CON ÁREAS DENSAS.
- CALCIFICACIONES CON CARACTERES BENIGNOS EN AMBAS MAMAS.
- BI-RADS 2 (Según la ACR).
RECOMENDACIONES:
- SE SUGIERE CORRELACIÓN CON ECOGRAFÍA MAMARIA DEBIDO AL PATRÓN MAMOGRÁFICO.